EDAD: 53 años
INDICACIÓN: Control
ANTECEDENTES FAMILIARES: Tía(s)
TRATAMIENTO HORMONAL: No
FUM: hace 5 años
NÚMERO DE HIJOS: 8
MAMOGRAFÍA DIGITAL BILATERAL CRÁNEO-CAUDAL Y MEDIO LATERAL OBLÍCUAS
LAS MAMAS SE PRESENTAN HETEROGÉNEAMENTE DENSAS QUE PODRÍA OCULTAR ALGUNOS NÓDULOS PEQUEÑOS (MAMAS TIPO C).
EN LA MAMA DERECHA, IMPRESIONAN DOS ÁREAS DE ASIMETRÍA FOCAL, UNA EN LA REGIÓN RETROAREOLAR Y LA OTRA EN EL CSE, PLANO POSTERIOR, LAS CUALES PODRÍAN CORRESPONDER A SUPERPOSICIONES ESTROMALES, YA QUE LAS MISMAS NO PRESENTAN TRADUCCIÓN ECOGRÁFICA.
EN LA REGIÓN RETROAREOLAR DE LA MAMA IZQUIERDA, SE VISUALIZA UNA IMAGEN NODULAR DE TIPO TUBULAR, DE 8 MM DE DIÁMETRO MAYOR, LA CUAL CONVERGE HACIA EL PEZÓN, COMPATIBLE CON DILATACIÓN DUCTAL.
NO SE OBSERVAN CALCIFICACIONES SOSPECHOSAS.
SE EVIDENCIAN CALCIFICACIONES REDONDEADAS AISLADAS EN AMBAS MAMAS.
IMÁGENES NODULARES CON CARACTERES GANGLIONARES EN AMBAS REGIONES PECTOAXILARES.
SIN CAMBIOS SIGNIFICATIVOS CON RESPECTO A MAMOGRAFÍA ANTERIOR.
ECOGRAFÍA MAMARIA PREVIA INFORMA ECTASIA DUCTAL IZQUIERDA.
CONCLUSIÓN:
- BI-RADS 2 (Según la ACR).
RECOMENDACIONES:
- SE SUGIERE CONTROL MAMOGRÁFICO ANUAL.